Edad: 60 años
Motivo: Control
Antecedentes familiares: Abuela(s)
Terapia hormonal: No
Última menstruación: hace 12 años
Número de hijos: 5
MAMOGRAFÍA DIGITAL BILATERAL CRÁNEO-CAUDAL Y MEDIO LATERAL OBLÍCUAS
NO SE OBSERVAN ALTERACIONES CUTÁNEAS NI DEL MAMELÓN.
LAS MAMAS ESTÁN COMPUESTAS POR SECTORES DISPERSOS DE DENSIDAD FIBROGLANDULAR (MAMAS TIPO B).
EN EL CSE, PLANO MEDIO DE LA MAMA IZQUIERDA, SE VISUALIZA UNA PEQUEÑA IMAGEN NODULAR REDONDEADA, ISODENSA, CIRCUNSCRITA, DE 4 MM DE DIÁMETRO, CON CARACTERES DE GANGLIO LINFÁTICO INTRAMAMARIO.
NO SE OBSERVAN CALCIFICACIONES SOSPECHOSAS.
IMÁGENES NODULARES CON CARACTERES GANGLIONARES EN AMBAS REGIONES PECTOAXILARES, LAS DEL LADO DERECHO PARCIALMENTE VISUALIZADAS.
SIN CAMBIOS SIGNIFICATIVOS CON RESPECTO A MAMOGRAFÍA ANTERIOR DE FECHA 14-01-21.
CONCLUSIÓN:
- IMAGEN NODULAR CON CARÁCTER DE GLI EN MAMA IZQUIERDA.
- BI-RADS 2 (Según la ACR).
RECOMENDACIONES:
- SE SUGIERE CORRELACIÓN CON ECOGRAFÍA MAMARIA Y CONTROL MAMOGRÁFICO ANUAL.